Edad: 42 años
Motivo del estudio: Primer control mamográfico
Historia familiar: No
Terapia hormonal: Si
FUM: hace 1 año
Número de hijos: 2

MAMOGRAFÍA DIGITALIZADA BILATERAL CRÁNEO-CAUDAL Y MEDIO LATERAL OBLÍCUAS
No se observan alteraciones cutáneas ni del pezón.
Las mamas se presentan heterogéneamente densas que podrían ocultar algunos nódulos pequeños (mamas tipo c).
En la incidencia CC, región interna, plano anterior de la mama derecha, impresiona un área de asimetría, la cual requerirá de evaluación complementaria.
No se observan calcificaciones sospechosas.
Se evidencian calcificaciones puntiformes aisladas en ambas mamas.
Imágenes nodulares con caracteres ganglionares en ambas regiones pectoaxilares.
CONCLUSIÓN:
- Mamas con áreas densas.
- Área de asimetría en la mama derecha.
- Calcificaciones con caracteres benignos en ambas mamas.
- Bi-rads 0 (según la ACR). Requerirá de estudio complementario.
RECOMENDACIONES:
- Se sugiere ecografía mamaria para posterior recategorización.